Edad: 56 años
Indicación: Control
Historia familiar: No
Terapia hormonal: No
FUM: hace 8 años
Hijos: 4

MAMOGRAFÍA DIGITAL BILATERAL CRÁNEO-CAUDAL Y MEDIO LATERAL OBLÍCUAS
NO SE OBSERVAN ALTERACIONES CUTÁNEAS NI DEL MAMELÓN.
LAS MAMAS SE PRESENTAN HETEROGÉNEAMENTE DENSAS QUE PODRÍA OCULTAR ALGUNOS NÓDULOS PEQUEÑOS (MAMAS TIPO C).
EN EL CSE, PLANO POSTERIOR DE LA MAMA DERECHA, SE OBSERVA UNA IMAGEN NODULAR OVALADA, ISODENSA, CIRCUNSCRITA, DE 4 MM DE DIÁMETRO MAYOR. OTRA IMAGEN DE SIMILARES CARACTERÍSTICAS SE VISUALIZA EN LA UNIÓN DE CUADRANTES INTERNOS, PLANO MEDIO DE LA MAMA IZQUIERDA, Y MIDE 6 MM DE DIÁMETRO MAYOR.
NO SE OBSERVAN CALCIFICACIONES SOSPECHOSAS.
SE EVIDENCIAN CALCIFICACIONES PUNTIFORMES AISLADAS EN AMBAS MAMAS.
IMÁGENES NODULARES CON CARACTERES GANGLIONARES EN AMBAS REGIONES PECTOAXILARES.
AMBAS REGIONES PECTOAXILARES LIGERAMENTE PROMINENTES, A EXPENSAS DE TEJIDO ADIPOSO.
CONCLUSIÓN:
- MAMAS CON ÁREAS DENSAS.
- IMÁGENES NODULARES DE NATURALEZA A DETERMINAR EN AMBAS MAMAS.
- CALCIFICACIONES CON CARACTERES BENIGNOS EN AMBAS MAMAS.
- BI-RADS 0 (Según la ACR). Requerirá de estudio complementario.
RECOMENDACIONES:
- SE SUGIERE ECOGRAFÍA MAMARIA PARA POSTERIOR RECATEGORIZACIÓN.